EDAD: 38 años
MOTIVO DEL ESTUDIO: Cx en mama izquierda por Nódulo - Control
ANTECEDENTES FAMILIARES: No
TRATAMIENTO HORMONAL: No
ÚLTIMA MENSTRUACIÓN: este mes
HIJOS: 0

MAMOGRAFÍA DIGITAL BILATERAL CRÁNEO-CAUDAL Y MEDIO LATERAL OBLÍCUAS
NO SE OBSERVAN ALTERACIONES CUTÁNEAS NI DEL MAMELÓN.
LAS MAMAS SON MUY DENSAS, LO QUE DISMINUYE LA SENSIBILIDAD MAMOGRÁFICA (MAMAS TIPO D).
NO SE OBSERVAN CALCIFICACIONES SOSPECHOSAS.
SE VISUALIZAN CALCIFICACIONES PUNTIFORMES AISLADAS EN AMBAS MAMAS.
IMÁGENES NODULARES CON CARACTERES GANGLIONARES EN LA REGIÓN PECTOAXILAR DERECHA.
CONCLUSIÓN:
- MAMAS DENSAS.
- CALCIFICACIONES CON CARACTERES BENIGNOS EN AMBAS MAMAS.
- BI-RADS 2 (Según la ACR).
RECOMENDACIONES:
- SE SUGIERE CORRELACIÓN CON ECOGRAFÍA MAMARIA DEBIDO AL PATRÓN MAMOGRÁFICO.